EDAD: 38 años
INDICACIÓN: Control
HISTORIA FAMILIAR: No
TRATAMIENTO HORMONAL: No
ÚLTIMA MENSTRUACIÓN: este mes
NÚMERO DE HIJOS: 2
MAMOGRAFÍA DIGITALIZADA BILATERAL CRÁNEO-CAUDAL Y MEDIO LATERAL OBLÍCUAS
No se observan alteraciones cutáneas ni del pezón.
Las mamas son muy densas, lo que disminuye la sensibilidad mamográfica (ACR tipo d).
Se evidencian calcificaciones puntiformes aisladas en ambas mamas.
No se visualizan calcificaciones sospechosas de malignidad.
Imágenes nodulares con caracteres ganglionares en la región pectoaxilar derecha.
Sin cambios significativos con respecto a mamografía anterior.
CONCLUSIÓN Y VALORACIÓN:
- Mamas densas.
- Calcificaciones con caracteres benignos en ambas mamas.
- BI-RADS ® 2 (según la ACR).
RECOMENDACIONES:
- Se sugiere correlación con ecografía mamaria debido al patrón mamográfico.